Edad: 41 años
Motivo: Control
Antecedentes familiares: No
Tratamiento hormonal: No
FUM: el mes pasado
Número de hijos: 1

MAMOGRAFÍA DIGITAL BILATERAL CRÁNEO-CAUDAL Y MEDIO LATERAL OBLÍCUAS
NO SE OBSERVAN ALTERACIONES CUTÁNEAS NI DEL MAMELÓN.
LAS MAMAS SE PRESENTAN HETEROGÉNEAMENTE DENSAS QUE PODRÍA OCULTAR ALGUNOS NÓDULOS PEQUEÑOS (MAMAS TIPO C).
NO SE OBSERVAN CALCIFICACIONES SOSPECHOSAS.
IMÁGENES NODULARES VISUALIZADOS PARCIALMENTE, CON CARACTERES GANGLIONARES, EN LA REGIÓN PECTOAXILAR DERECHA.
EN ESTUDIO ACTUAL NO DELIMITAMOS ÁREA DE ASIMETRÍA EN MAMA IZQUIERDA, DESCRITO EN MAMOGRAFÍA ANTERIOR REALIZADA EN FECHA 28-06-18.
CONCLUSIÓN:
- MAMAS CON ÁREAS DENSAS.
- BI-RADS 1 (Según la ACR).
RECOMENDACIONES:
- SE SUGIERE CORRELACIÓN CON ECOGRAFÍA MAMARIA DEBIDO AL PATRÓN MAMOGRÁFICO.